Edad: 53 años
Motivo del estudio: Control
Historia familiar: Madre
Tratamiento hormonal: No
FUM: hace 1 año
Hijos: 2
MAMOGRAFÍA DIGITALIZADA BILATERAL CRÁNEO-CAUDAL Y MEDIO LATERAL OBLÍCUAS
No se observan alteraciones cutáneas ni del pezón.
Las mamas están compuestas por sectores dispersos de densidad fibroglandular (ACR tipo b).
Se evidencian calcificaciones puntiformes aisladas en ambas mamas.
No se visualizan calcificaciones sospechosas de malignidad.
Imágenes nodulares con caracteres ganglionares en ambas regiones pectoaxilares.
Sin cambios significativos con respecto a mamografía anterior.
CONCLUSIÓN Y VALORACIÓN:
- Calcificaciones con caracteres benignos en ambas mamas.
- BI-RADS ® 2 (según la ACR).
RECOMENDACIONES:
- Se sugiere correlación con ecografía mamaria y control mamográfico anual.